Edad: 43 años
Motivo del estudio: Prótesis mamaria
Historia familiar: No
Tratamiento hormonal: No
Última menstruación: este mes
Número de hijos: 3

MAMOGRAFÍA DIGITALIZADA BILATERAL CRÁNEO-CAUDAL Y MEDIO LATERAL OBLÍCUA
Mamas con prótesis de ubicación retropectoral.
Las mamas se presentan heterogéneamente densas, que podría ocultar algunos nódulos pequeños (ACR tipo c).
Los implantes se presentan íntegros, sin deformaciones ni desplazamientos.
Se evidencian calcificaciones puntiformes aisladas en ambas mamas.
No se observan calcificaciones sospechosas de malignidad.
Imágenes nodulares visualizados parcialmente, con caracteres ganglionares, en ambas regiones pectoaxilares.
No se cuenta con estudios previos para informe comparativo.
IMPRESIÓN DIAGNÓSTICA Y VALORACIÓN:
- Mamas con prótesis de aspecto conservado.
- Mamas con áreas densas.
- Calcificaciones con caracteres benignos en ambas mamas.
- BI-RADS ® 2 (según la ACR).
RECOMENDACIONES:
- Sugerimos complementar el estudio con ecografía mamaria.